Edad: 60 años
Motivo: Mamas con prótesis
Antecedentes familiares: Tía(s)
Terapia hormonal: No
FUM: hace 7 años
Número de hijos: 2

MAMOGRAFÍA DIGITALIZADA BILATERAL CRÁNEO-CAUDAL Y MEDIO LATERAL OBLÍCUAS Y TÉCNICA DE EKLUND EN INCIDENCIAS CC
Mamas con prótesis de ubicación retroglandular.
Las mamas están compuestas por sectores dispersos de densidad fibroglandular (ACR tipo c).
Los implantes se presentan íntegros, sin deformaciones ni desplazamientos
No se evidencian calcificaciones sospechosas de malignidad.
Se visualizan calcificaciones anulares difusas en ambas mamas.
Imágenes nodulares con caracteres ganglionares en ambas regiones pectoaxilares.
En estudio actual ya no delimitamos imagen nodular en mama izquierda, visualizado en mamografía anterior y descrito como quiste simple en ecografía mamaria previa.
CONCLUSIÓN Y VALORACIÓN:
-   Mamas con prótesis.
-   Calcificaciones con caracteres benignos en ambas mamas.
-   Bi-rads 2 (según la ACR).
RECOMENDACIONES:
- Se sugiere control anual.